EDAD: 54 años
MOTIVO: Mamas con prótesis
HISTORIA FAMILIAR: No
TERAPIA HORMONAL: No
FUM: hace 4 años
NÚMERO DE HIJOS: 2
MAMOGRAFÍA DIGITAL BILATERAL CRÁNEO-CAUDAL Y MEDIO LATERAL OBLÍCUAS MÁS TÉCNICA DE EKLUND
Mamas con prótesis de ubicación retroglandular.
Las mamas se presentan heterogéneamente densas que podría ocultar algunos nódulos pequeños (ACR   tipo c).
Los implantes se presentan íntegros, sin deformaciones ni desplazamientos.
No se logra apreciar nódulos, asimetrías ni distorsión de la arquitectura parenquimatosa.
No se visualizan calcificaciones sospechosas de malignidad.
Imágenes nodulares con caracteres ganglionares en ambas regiones pectoaxilares.
No se cuenta con estudios previos para informe comparativo.
IMPRESIÓN DIAGNÓSTICA Y VALORACIÓN:
- Mamas con prótesis.
- Mamas con áreas densas.
- BI-RADS ® 2 (según la ACR).
RECOMENDACIONES:
- Se sugiere correlación con ecografía mamaria y control mamográfico anual.